Edad: 42 años
Motivo del estudio: Nódulos bilaterales por ecografía
Historia familiar: Tía(s)
Terapia hormonal: ACI
Última menstruación: este mes
Hijos: 1
MAMOGRAFÍA DIGITALIZADA BILATERAL CRÁNEO-CAUDAL Y MEDIO LATERAL OBLÍCUAS
No se observan alteraciones cutáneas ni del pezón.
Las mamas se presentan heterogéneamente densas que podría ocultar algunos nódulos pequeños (ACR tipo c).
No se observan calcificaciones sospechosas.
Se visualizan calcificaciones puntiformes aisladas en ambas mamas.
Imágenes nodulares con caracteres ganglionares en ambas regiones pectoaxilares.
Sin cambios significativos con respecto a mamografías anteriores.
CONCLUSIÓN:
- Mamas con áreas densas.
- Calcificaciones con caracteres benignos en ambas mamas.
Ecografía mamaria previa informa pequeñas formaciones quísticas simples en ambas mamas y una complicada en la mama izquierda. BI-RADS ® 0 (según la ACR).
RECOMENDACIONES:
- Se sugiere correlación con ecografía mamaria actualizada.